Edad: 56 años
Indicación: Control
Historia familiar: No
Terapia hormonal: No
Última menstruación: hace 9 años
Hijos: 3
MAMOGRAFÍA DIGITALIZADA BILATERAL CRÁNEO-CAUDAL Y MEDIO LATERAL OBLÍCUAS
Las mamas están compuestas por sectores dispersos de densidad fibroglandular (tipo b).
En el CSE, plano medio de la mama derecha, se visualiza una pequeña imagen nodular redondeada, isodensa, circunscrita, de 5 mm de diámetro (¿ganglio linfático intramamario?).
No se observan calcificaciones sospechosas.
Se evidencian calcificaciones redondeadas aisladas en ambas mamas.
Imágenes nodulares con caracteres ganglionares, en la región pectoaxilar derecha.
En estudio actual ya no visualizamos prótesis bilateral, evidenciada en mamografía anterior.
CONCLUSIÓN:
- Imagen nodular de naturaleza a determinar en la mama derecha.
- Calcificaciones con caracteres benignos en ambas mamas.
- Bi-rads 0 (según la ACR). Requerirá de estudio complementario.
RECOMENDACIONES:
- Se sugiere correlación con ecografía mamaria para posterior recategorización.